Edad: 50 años
Motivo: Nódulos mamarios bilaterales
Antecedentes familiares: No
Tratamiento hormonal: No
FUM: hace más de 1 año
Hijos: 0

MAMOGRAFÍA DIGITALIZADA BILATERAL CRÁNEO-CAUDAL Y MEDIO LATERAL OBLÍCUAS
No se observan alteraciones cutáneas ni del pezón.
Las mamas se presentan heterogéneamente densas que podría ocultar algunos nódulos pequeños (ACR tipo c).
En ambas mamas se visualizan algunas imágenes nodulares, más numerosas del lado izquierdo, ovaladas, isodensas y de márgenes oscurecidos, la de mejor delimitación y mayor tamaño se ubica en el CSE, plano posterior de la mama izquierda, y mide 18 mm de diámetro mayor, las mismas ya delimitadas en mamografía anterior.
Se evidencian calcificaciones puntiformes aisladas en ambas mamas.
No se observan calcificaciones sospechosas de malignidad.
Imágenes nodulares con caracteres ganglionares en ambas regiones pectoaxilares.
CONCLUSIÓN Y VALORACIÓN:
- Mamas con áreas densas.
- Imágenes nodulares en ambas mamas, las cuales, según ecografía mamaria previa, corresponderían a formaciones quísticas simples.
- Calcificaciones con caracteres benignos en ambas mamas.
- BI-RADS ® 2 (según la ACR).
RECOMENDACIONES:
- Se sugiere control anual.